Edad: 48 años
Motivo: Control
Historia familiar: Tía(s)
Terapia hormonal: T4
Última menstruación: el mes pasado
Hijos: 1
MAMOGRAFÍA DIGITAL BILATERAL CRÁNEO-CAUDAL Y MEDIO LATERAL OBLÍCUAS
NO SE OBSERVAN ALTERACIONES CUTÁNEAS NI DEL MAMELÓN.
LAS MAMAS SE PRESENTAN HETEROGÉNEAMENTE DENSAS Y CON PATRÓN MICRONODULAR (MAMAS TIPO C).
NO SE OBSERVAN CALCIFICACIONES SOSPECHOSAS.
SE EVIDENCIAN CALCIFICACIONES PUNTIFORMES AISLADAS EN AMBAS MAMAS Y UNA ANULAR EN LA MAMA IZQUIERDA.
IMÁGENES NODULARES CON CARACTERES GANGLIONARES DE ASPECTO HABITUAL EN AMBAS REGIONES PECTOAXILARES.
SIN CAMBIOS SIGNIFICATIVOS CON RESPECTO A MAMOGRAFÍAS ANTERIORES REALIZADAS EN EL 2019 Y 2020 EN ESTE MISMO SERVICIO.
CONCLUSIÓN:
- MAMAS CON ÁREAS DENSAS Y PATRÓN MICRONODULAR.
- CALCIFICACIONES CON CARACTERES BENIGNOS EN AMBAS MAMAS.
- BI-RADS 2 (Según la ACR).
RECOMENDACIONES:
- SE SUGIERE CORRELACIÓN CON ECOGRAFÍA MAMARIA DEBIDO AL PATRÓN MAMOGRÁFICO Y CONTROL MAMOGRÁFICO ANUAL.